Edad: 69 años
Indicación: Control
Antecedentes familiares: No
Tratamiento hormonal: No
FUM: hace 26 años
Hijos: 2
MAMOGRAFÍA DIGITAL BILATERAL CRÁNEO-CAUDAL Y MEDIO LATERAL OBLÍCUAS
LAS MAMAS ESTÁN COMPUESTAS POR SECTORES DISPERSOS DE DENSIDAD FIBROGLANDULAR (TIPO B).
EN LA UNIÓN DE CUADRANTES EXTERNOS, PLANO MEDIO DE LA MAMA DERECHA, SE VISUALIZA UN ÁREA DE ASIMETRÍA FOCAL, LA CUAL PODRÍA CORRESPONDER A UNA SUPERPOSICIÓN ESTROMAL Y REQUERIRÁ DE EVALUACIÓN COMPLEMENTARIA.
NO SE OBSERVAN CALCIFICACIONES SOSPECHOSAS.
SE EVIDENCIAN CALCIFICACIONES VASCULARES INCIPIENTES, ANULARES Y PUNTIFORMES AISLADAS EN AMBAS MAMAS.
IMÁGENES NODULARES CON CARACTERES GANGLIONARES EN AMBAS REGIONES PECTOAXILARES.
CONCLUSIÓN:
- ÁREA DE ASIMETRÍA FOCAL EN MAMA DERECHA.
- CALCIFICACIONES CON CARACTERES BENIGNOS EN AMBAS MAMAS.
- BI-RADS 0 (Según la ACR).
RECOMENDACIONES:
- SE SUGIERE ECOGRAFÍA MAMARIA PARA POSTERIOR RECATEGORIZACIÓN.